Edad: 50 años
Motivo del estudio: Control
Historia familiar: No
Terapia hormonal: T4
FUM: hace 3 años
Número de hijos: 5
MAMOGRAFÍA DIGITAL BILATERAL CRÁNEO-CAUDAL Y MEDIO LATERAL OBLÍCUAS
NO SE OBSERVAN ALTERACIONES CUTÁNEAS NI DEL MAMELÓN.-
LAS MAMAS ESTÁN COMPUESTAS POR TEJIDO ADIPOSO CASI EN SU TOTALIDAD (MAMAS TIPO A).
NO SE OBSERVAN CALCIFICACIONES SOSPECHOSAS.
SE EVIDENCIAN CALCIFICACIONES DIFUSAS CON CARACTERES CUTÁNEOS, EN AMBAS MAMAS.
IMÁGENES NODULARES CON CARACTERES GANGLIONARES DE ASPECTO HABITUAL, EN AMBAS REGIONES PECTOAXILARES.
SIN CAMBIOS SIGNIFICATIVOS CON RESPECTO A MAMOGRAFÍA ANTERIOR DE FECHA 16-07-18.
CONCLUSIÓN:
- CALCIFICACIONES CON CARACTERES BENIGNOS EN AMBAS MAMAS.
- BI-RADS 2 (Según la ACR).
RECOMENDACIONES:
- SE SUGIERE CONTROL ANUAL.